EDAD: 56 años
MOTIVO DEL ESTUDIO: Control
HISTORIA FAMILIAR: Hermana(s)
TERAPIA HORMONAL: No
ÚLTIMA MENSTRUACIÓN: hace 6 años
HIJOS: 7

MAMOGRAFÍA DIGITALIZADA BILATERAL CRÁNEO-CAUDAL Y MEDIO LATERAL OBLÍCUAS
No se observan alteraciones cutáneas ni del pezón.
Las mamas se presentan heterogéneamente densas que podrían ocultar algunos nódulos pequeños (ACR tipo c).
En la incidencia MLO, región superior, plano posterior de la mama derecha, impresiona un área de asimetría, de aspecto nodular, de 8 mm de diámetro, ya visualizad en mamografía anterior.
No se observan calcificaciones sospechosas.
Se evidencian calcificaciones puntiformes aisladas en ambas mamas.
Imágenes nodulares con caracteres ganglionares en ambas regiones pectoaxilares.
CONCLUSIÓN:
- Mamas con áreas densas.
- Área de asimetría de aspecto nodular en la mama derecha.
- Calcificaciones con caracteres benignos en ambas mamas.
- BI-RADS ® 0 (según la ACR).
RECOMENDACIONES:
- Se sugiere ecografía mamaria para posterior recategorización.